Edad: 42 años
Indicación: Primer control
Antecedentes familiares: No
Tratamiento hormonal: No
FUM: hace 2 años
Hijos: 3
MAMOGRAFÍA DIGITAL BILATERAL CRÁNEO-CAUDAL Y MEDIO LATERAL OBLÍCUAS
NO SE OBSERVAN ALTERACIONES CUTÁNEAS.-
LAS MAMAS ESTÁN COMPUESTAS POR SECTORES DISPERSOS DE DENSIDAD FIBROGLANDULAR (MAMAS TIPO B).
NO SE OBSERVAN CALCIFICACIONES SOSPECHOSAS.-
LAS REGIONES PECTOAXILARES ABARCADAS SE PRESENTAN LIBRES.-
CONCLUSIÓN:
- MAMOGRAFÍA DENTRO DE LOS PARÁMETROS NORMALES PARA LA EDAD DE LA PACIENTE.-
- BI-RADS 1 (Según la ACR).
RECOMENDACIONES:
- SE SUGIERE CORRELACIÓN CON ECOGRAFÍA MAMARIA Y CONTROLES SEGÚN CRITERIO DEL MÉDICO TRATANTE.-